Edad: 46 años
Indicación: Control
Antecedentes familiares: No
Tratamiento hormonal: Si
Última menstruación: hace 4 años
Hijos: 2
MAMOGRAFÍA DIGITALIZADA BILATERAL CRÁNEO-CAUDAL Y MEDIO LATERAL OBLÍCUAS
No se observan alteraciones cutáneas ni del pezón.
Las mamas se presentan heterogéneamente densas que podría ocultar algunos nódulos pequeños (ACR tipo c).
En ambas mamas se visualizan al menos cuatro opacidades nodulares, dos del lado derecho y dos del izquierdo, ovaladas, isodensas, circunscritas, que miden entre 5 y 8 mm de diámetro mayor.
No se visualizan calcificaciones sospechosas de malignidad.
Imágenes nodulares con caracteres ganglionares, en ambas regiones pectoaxilares.
No se cuenta con estudios previos para informe comparativo.
IMPRESIÓN DIAGNOSTICA Y VALORACIÓN:
- Mamas con áreas densas.
- Opacidades nodulares, de naturaleza a determinar, en ambas mamas.
- BI-RADS ® 0 (según la ACR). Requerirá de estudio complementario.
RECOMENDACIONES:
- Se sugiere ecografía mamaria para posterior recategorización.